EDAD: 60 años
MOTIVO DEL ESTUDIO: Control
ANTECEDENTES FAMILIARES: No
TERAPIA HORMONAL: No
ÚLTIMA MENSTRUACIÓN: hace 12 años
NÚMERO DE HIJOS: 2
MAMOGRAFÍA DIGITALIZADA BILATERAL CRÁNEO-CAUDAL Y MEDIO LATERAL OBLÍCUAS
No se observan alteraciones cutáneas ni del pezón.
Las mamas están compuestas por sectores dispersos de densidad fibroglandular (ACR tipo b).
En la unión de cuadrantes, plano medio de la mama derecha, impresiona una opacidad nodular ovalada, isodensa y de márgenes oscurecidos, de 6 mm de diámetro mayor, no delimitada en mamografía anterior.
Se evidencian calcificaciones vasculares incipientes en ambas mamas.
No se visualizan calcificaciones sospechosas de malignidad.
Imágenes nodulares con caracteres ganglionares en ambas regiones pectoaxilares.
CONCLUSIÓN Y VALORACIÓN:
- Opacidad nodulares de naturaleza a determinar en mama derecha.
- Calcificaciones con caracteres benignos en ambas mamas.
- BI-RADS ® 0 (según la ACR). Requerirá de estudio complementario.
RECOMENDACIONES:
- Se sugiere ecografía mamaria para posterior recategorización.